EDAD: 58 años
INDICACIÓN: Control
ANTECEDENTES FAMILIARES: No
TRATAMIENTO HORMONAL: T4
ÚLTIMA MENSTRUACIÓN: hace 15 años
NÚMERO DE HIJOS: 0

MAMOGRAFÍA DIGITALIZADA BILATERAL CRÁNEO-CAUDAL Y MEDIO LATERAL OBLÍCUAS
No se observan alteraciones cutáneas ni del pezón.
Las mamas están compuestas por sectores dispersos de densidad fibroglandular, observándose mayor confluencia estromal en ambas regiones retroareolares (tipo b).
No se observan calcificaciones sospechosas.
Se visualizan calcificaciones vasculares incipientes y calcificaciones anulares y redondeadas aisladas en ambas mamas.
Imágenes nodulares con caracteres ganglionares, en ambas regiones pectoaxilares.
En estudio actual impresiona una ligera disminución de la densidad mamaria en relación a mamografía anterior.
CONCLUSIÓN:
- Calcificaciones con caracteres benignos en ambas mamas.
- Bi-rads 2 (según la ACR).
RECOMENDACIONES:
- Se sugiere control mamográfico anual.